Edad: 66 años
Motivo: Control
Historia familiar: No
Terapia hormonal: No
Última menstruación: hace 17 años
Número de hijos: 5

MAMOGRAFÍA DIGITALIZADA BILATERAL CRÁNEO-CAUDAL Y MEDIO LATERAL OBLÍCUAS
No se observan alteraciones cutáneas ni del pezón.
Las mamas se presentan heterogéneamente densas que podría ocultar algunos nódulos pequeños, observándose mayor confluencia estromal en ambas regiones retroareolares (ACR tipo c).
Se evidencian calcificaciones vasculares incipientes y redondeadas aisladas en ambas mamas.
No se visualizan calcificaciones sospechosas de malignidad.
Imágenes nodulares con caracteres ganglionares en ambas regiones pectoaxilares, algunos parcialmente visualizados.
Sin cambios significativos con respecto a mamografía anterior.
CONCLUSIÓN Y VALORACIÓN:
- Mamas con áreas densas.
- Calcificaciones con caracteres benignos en ambas mamas.
- BI-RADS ® 2 (según la ACR).
RECOMENDACIONES:
- Se sugiere correlación con ecografía mamaria debido al patrón mamográfico y control mamográfico anual.